EDAD: 56 años
MOTIVO DEL ESTUDIO: Mastectomía izquierda – Control
HISTORIA FAMILIAR: Prima(s)
TERAPIA HORMONAL: No
ÚLTIMA MENSTRUACIÓN: hace 16 años
HIJOS: 3
MAMOGRAFÍA DIGITALIZADA DERECHA CRÁNEO-CAUDAL, MEDIO LATERAL OBLÍCUA Y LATERAL ESTRICTA
NO SE OBSERVAN ALTERACIONES CUTÁNEAS NI DEL PEZÓN.
LA MAMA SE PRESENTA HETEROGÉNEAMENTE DENSA, LO QUE PODRÍA OCULTAR ALGUNOS NÓDULOS PEQUEÑOS (MAMA TIPO C).
NO SE OBSERVAN CALCIFICACIONES SOSPECHOSAS.
SE VISUALIZAN CALCIFICACIONES PUNTIFORMES AISLADAS.
IMÁGENES NODULARES CON CARACTERES GANGLIONARES, EN LA REGIÓN PECTOAXILAR.
CONCLUSIÓN:
- MAMA CON ÁREAS DENSAS.
- CALCIFICACIONES CON CARACTERES BENIGNOS.
- BI-RADS 2 (Según la ACR).
RECOMENDACIONES:
- SUGERIMOS ECOGRAFÍA MAMARIA POR EL PATRÓN MAMOGRÁFICO.